Edad: 53 años
Motivo: Mastalgia izquierda - Control
Historia familiar: No
Tratamiento hormonal: No
FUM: hace 7 años
Hijos: 2

MAMOGRAFÍA DIGITAL BILATERAL CRÁNEO-CAUDAL Y MEDIO LATERAL OBLÍCUAS
NO SE OBSERVAN ALTERACIONES CUTÁNEAS NI DEL MAMELÓN.
LAS MAMAS ESTÁN COMPUESTAS POR SECTORES DISPERSOS DE DENSIDAD FIBROGLANDULAR (MAMAS TIPO B).
NO SE OBSERVAN CALCIFICACIONES SOSPECHOSAS.
SE VISUALIZAN CALCIFICACIONES PUNTIFORMES ASIALDAS EN AMBAS MAMAS.
EN LA REGIÓN PECTOAXILAR DERECHA SE OBSERVA ESTROMA MAMARIO, COMPATIBLE CON MAMA ECTÓPICA.
IMÁGENES NODULARES CON CARACTERES GANGLIONARES EN AMBAS REGIONES PECTOAXILARES.
CONCLUSIÓN:
- CALCIFICACIONES CON CARACTERES BENIGNOS EN AMBAS MAMAS.
- IMAGEN COMPATIBLE CON MAMA AXILAR DERECHA.
- BI-RADS 2 (Según la ACR).
RECOMENDACIONES:
- SE SUGIERE CORRELACIÓN CON ECOGRAFÍA MAMARIA Y CONTROL ANUAL.